Edad: 47 años
Motivo del estudio: Control
Antecedentes familiares: No
Tratamiento hormonal: T4
Última menstruación: el mes pasado
Hijos: 0

MAMOGRAFÍA DIGITALIZADA BILATERAL CRÁNEO-CAUDAL Y MEDIO LATERAL OBLÍCUAS
No se observan alteraciones cutáneas ni del pezón.
Las mamas están compuestas por sectores dispersos de densidad fibroglandular (ACR tipo b).
No se visualizan calcificaciones sospechosas de malignidad.
Se evidencian calcificaciones puntiformes aisladas en ambas mamas.
Imágenes nodulares con caracteres ganglionares en ambas regiones pectoaxilares.
Sin cambios significativos con respecto a mamografía anterior.
Ecografía mamaria previa informa mamas ecográficamente normales.
CONCLUSIÓN:
- Calcificaciones con caracteres benignos en ambas mamas.
- BI-RADS ® 2 (según la ACR).
RECOMENDACIONES:
- Se sugiere control anual.